Edad: 41 años
Motivo del estudio: Primer control mamográfico
Historia familiar: No
Tratamiento hormonal: No
FUM: este mes
Hijos: 1

MAMOGRAFÍA DIGITALIZADA BILATERAL CRÁNEO-CAUDAL Y MEDIO LATERAL OBLÍCUAS
No se observan alteraciones cutáneas ni del pezón.
Las mamas se presentan heterogéneamente densas que podrían ocultar algunos nódulos pequeños (mamas tipo c).
En ambas mamas impresionan varias opacidades nodulares ovaladas, algunas circunscritas y otras de márgenes oscurecidos, la de mayor tamaño se ubica en el CSI, plano medio de la mama izquierda, y mide 23 mm de diámetro mayor.
No se observan calcificaciones sospechosas.
Se evidencian calcificaciones redondeadas aisladas en ambas mamas.
Imágenes nodulares con caracteres ganglionares en la región pectoaxilar derecha.
CONCLUSIÓN:
- Mamas con áreas densas.
- Opacidades nodulares de naturaleza a determinar en ambas mamas.
- Calcificaciones con caracteres benignos en ambas mamas.
- Bi-rads 0 (según la ACR). Requerirá de estudio complementario.
RECOMENDACIONES:
- Se sugiere ecografía mamaria para posterior recategorización.